EDAD: 55 años
MOTIVO DEL ESTUDIO: Control
ANTECEDENTES FAMILIARES: Madre
TRATAMIENTO HORMONAL: No
ÚLTIMA MENSTRUACIÓN: hace 10 años
HIJOS: 3

MAMOGRAFÍA DIGITALIZADA BILATERAL CRÁNEO-CAUDAL Y MEDIO LATERAL OBLÍCUAS
NO SE OBSERVAN ALTERACIONES CUTÁNEAS. IMPRESIONA PEZÓN UMBILICADO IZQUIERDO.
LAS MAMAS SE PRESENTAN HETEROGÉNEAMENTE DENSAS QUE PODRÍA OCULTAR ALGUNOS NÓDULOS PEQUEÑOS (MAMAS TIPO C).
EN AMBAS MAMAS SE VISUALIZAN ALGUNAS OPACIDADES NODULARES OVALADAS, ISODENSAS Y DE MÁRGENES OSCURECIDOS, QUE MIDEN ENTRE 4 Y 8 MM DE DIÁMETRO MAYOR.
NO SE OBSERVAN CALCIFICACIONES SOSPECHOSAS.
SE EVIDENCIAN CALCIFICACIONES REDONDEADAS AISLADAS EN AMBAS MAMAS.
IMÁGENES NODULARES CON CARACTERES GANGLIONARES EN AMBAS REGIONES PECTOAXILARES.
CONCLUSIÓN:
- MAMAS CON ÁREAS DENSAS.
- OPACIDADES NODULARES DE NATURALEZA A DETERMINAR EN AMBAS MAMAS.
- CALCIFICACIONES CON CARACTERES BENIGNOS EN AMBAS MAMAS.
- BI-RADS 0 (Según la ACR). Requerirá de estudio complementario.
RECOMENDACIONES:
- SE SUGIERE ECOGRAFÍA MAMARIA PARA POSTERIOR RECATEGORIZACIÓN.